Edad: 63 años
Motivo del estudio: Control
Historia familiar: No
Terapia hormonal: No
FUM: hace 18 años
Hijos: 2
MAMOGRAFÍA DIGITALIZADA BILATERAL CRÁNEO-CAUDAL Y MEDIO LATERAL OBLÍCUAS
No se observan alteraciones cutáneas.
Las mamas están compuestas por sectores dispersos de densidad fibroglandular (tipo b).
En el CSE de la mama derecha, se visualizan dos pequeñas imágenes nodulares ovaladas, isodensas, circunscritas, una en el plano medio, de 4 mm y la otra, en el plano posterior, de 5 mm de diámetro mayor, con caracteres de ganglios linfáticos intramamarios.
No se observan calcificaciones sospechosas.
Se evidencian calcificaciones vasculares incipientes y puntiformes aisladas en ambas mamas.
Imágenes nodulares con caracteres ganglionares en ambas regiones pectoaxilares.
CONCLUSIÓN:
- Imágenes nodulares con caracteres de GLI en la mama derecha.
- Calcificaciones con caracteres benignos en ambas mamas.
- BI-RADS ® 2 (según la ACR).
RECOMENDACIONES:
- Se sugiere control anual.